EDAD: 46 años
INDICACIÓN: Control
HISTORIA FAMILIAR: Tía(s)
TRATAMIENTO HORMONAL: T4
FUM: el mes pasado
HIJOS: 1

MAMOGRAFÍA DIGITAL BILATERAL CRÁNEO-CAUDAL Y MEDIO LATERAL OBLÍCUAS
NO SE OBSERVAN ALTERACIONES CUTÁNEAS NI DEL MAMELÓN.
LAS MAMAS ESTÁN COMPUESTAS POR TEJIDO ADIPOSO CASI EN SU TOTALIDAD (TIPO A).
NO SE OBSERVAN CALCIFICACIONES SOSPECHOSAS.
SE EVIDENCIAN CALCIFICACIONES AISLADAS CON CARACTERES DE BENIGNIDAD EN AMBAS MAMAS.
IMÁGENES NODULARES CON CARACTERES GAGNLIONARES, EN LA REGIÓN PECTOAXILAR IZQUIERDA.
SIN CAMBIOS SIGNIFICATIVOS CON RESPECTO A ESTUDIO ANTERIOR REALIZADO EN FECHA 16-01-20 EN ESTE MISMO SERVICIO.
CONCLUSIÓN:
- CALCIFICACIONES CON CARACTERES BENIGNOS EN AMBAS MAMAS.
- BI-RADS 2 (Según la ACR).
RECOMENDACIONES:
- SE SUGIERE CONTROL MAMOGRÁFICO ANUAL.